EDAD: 82 años
MOTIVO DEL ESTUDIO: Control
ANTECEDENTES FAMILIARES: No
TERAPIA HORMONAL: No
ÚLTIMA MENSTRUACIÓN: hace 32 años
HIJOS: 3
MAMOGRAFÍA DIGITAL BILATERAL CRÁNEO-CAUDAL Y MEDIO LATERAL OBLÍCUAS
NO SE OBSERVAN ALTERACIONES CUTÁNEAS NI DEL PEZÓN.
LAS MAMAS SE PRESENTAN HETEROGÉNEAMENTE DENSAS QUE PODRÍA OCULTAR ALGUNOS NÓDULOS PEQUEÑOS (MAMAS TIPO C).
NO SE OBSERVAN CALCIFICACIONES SOSPECHOSAS.
SE VISUALIZAN CALCIFICACIONES ANULARES EN AMBAS MAMAS Y DOS CALCIFICACIONES GROSERAS, UNA EN EL CSE, PLANO MEDIO DE LA MAMA DERECHA, Y LA OTRA EN LA REGIÓN RETROAREOLAR DE LA MAMA IZQUIERDA, ESTA ÚLTIMA CON IMAGEN NODULAR ASOCIADA, COMPATIBLES CON FIBROADENOMAS INVOLUTIVOS CALCIFICADOS, SIN MODIFICACIONES CON RESPECTO A MAMOGRAFÍA ANTERIOR.
IMÁGENES NODULARES CON CARACTERES GANGLIONARES EN AMBAS REGIONES PECTOAXILARES.
CONCLUSIÓN:
- MAMAS CON ÁREAS DENSAS.
- IMÁGENES CON CARACTERES DE FIBROADENOMAS CALCIFICADOS EN AMBAS MAMAS.
- CALCIFICACIONES CON CARACTERES BENIGNOS EN AMBAS MAMAS.
ECOGRAFÍA MAMARIA ANTERIOR INFORMA NÓDULOS SÓLIDOS Y QUISTE SIMPLE EN MAMA IZQUIERDA. BI-RADS 2 (Según la ACR).
RECOMENDACIONES:
- SE SUGIERE CORRELACIÓN CON ECOGRAFÍA MAMARIA ACTUALIZADA Y CONTROL MAMOGRÁFICO ANUAL.